Edad: 60 años
Motivo: Control
Historia familiar: Tía(s)
Terapia hormonal: No
FUM: hace 10 años
Hijos: 0

MAMOGRAFÍA DIGITALIZADA BILATERAL CRÁNEO-CAUDAL Y MEDIO LATERAL OBLÍCUAS
No se observan alteraciones cutáneas ni del pezón.
Las mamas se presentan heterogéneamente densas que podría ocultar algunos nódulos pequeños (mamas tipo c).
En ambas mamas impresionan algunas opacidades nodulares ovaladas, isodensas y de márgenes oscurecidos, que miden entre 3 y 6 mm de diámetro mayor, ya visualizadas en mamografía anterior.
No se observan calcificaciones sospechosas.
Se evidencian calcificaciones redondeadas aisladas en ambas mamas, más numerosas del lado izquierdo.
Imágenes nodulares con caracteres ganglionares en ambas regiones pectoaxilares, algunos parcialmente visualizados.
CONCLUSIÓN:
- Mamas con áreas densas.
- Opacidades nodulares de naturaleza a determinar en ambas mamas.
- Calcificaciones con caracteres benignos en ambas mamas.
- BI-RADS ® 0 (según la ACR). Requerirá de estudio complementario.
RECOMENDACIONES:
- Se sugiere ecografía mamaria para posterior recategorización.